EDAD: 51 años
MOTIVO: Nódulo en mama derecha por mamografía
ANTECEDENTES FAMILIARES: Prima(s)
TRATAMIENTO HORMONAL: No
FUM: hace 3 años
NÚMERO DE HIJOS: 3

MAMOGRAFÍA DIGITALIZADA BILATERAL CRÁNEO-CAUDAL Y MEDIO LATERAL OBLÍCUAS
No se observan alteraciones cutáneas ni del pezón.
Las mamas están compuestas por sectores dispersos de densidad fibroglandular (ACR tipo b).
No se visualizan calcificaciones sospechosas.
Se evidencian calcificaciones vasculares incipientes y puntiformes aisladas en ambas mamas.
Imágenes nodulares con caracteres ganglionares en ambas regiones pectoaxilares.
En estudio actual no logramos delimitar imagen nodular en mama derecha, visualizado en mamografía anterior.
CONCLUSIÓN:
- Calcificaciones con caracteres benignos en ambas mamas.
- BI-RADS ® 2 (según la ACR).
RECOMENDACIONES:
- Se sugiere correlación con ecografía mamaria debido al antecedente de la paciente.